Edad: 45 años
Motivo: Control
Historia familiar: No
Terapia hormonal: No
Última menstruación: este mes
Número de hijos: 1
MAMOGRAFÍA DIGITAL BILATERAL CRÁNEO-CAUDAL Y MEDIO LATERAL OBLÍCUAS
NO SE OBSERVAN ALTERACIONES CUTÁNEAS NI DEL PEZÓN.
LAS MAMAS SE PRESENTAN HETEROGÉNEAMENTE DENSAS QUE PODRÍA OCULTAR ALGUNOS NÓDULOS PEQUEÑOS (MAMAS TIPO C).
EN AMBAS MAMAS IMPRESIONAN VARIAS OPACIDADES NODULARES OVALADAS, ISODENSAS Y DE MÁRGENES OSCURECIDOS, QUE MIDEN ENTRE 5 Y 10 MM DE DIÁMETRO MAYOR, LAS CUALES REQUERIRÁN DE EVALUACIÓN ECOGRÁFICA.
NO SE OBSERVAN CALCIFICACIONES SOSPECHOSAS.
SE EVIDENCIAN CALCIFICACIONES PUNTIFORMES AISLADAS EN AMBAS MAMAS.
LAS REGIONES PECTOAXILARES ABARCADAS SE PRESENTAN LIBRES.
SIN CAMBIOS SIGNIFICATIVOS CON RESPECTO A MAMOGRAFÍA ANTERIOR.
CONCLUSIÓN:
- MAMAS CON ÁREAS DENSAS.
- OPACIDADES NODULARES DE NATURALEZA A DETERMINAR EN AMBAS MAMAS.
- CALCIFICACIONES CON CARACTERES BENIGNOS EN AMBAS MAMAS.
- BI-RADS 0 (Según la ACR). Requerirá de estudio complementario.
RECOMENDACIONES:
- SE SUGIERE ECOGRAFÍA MAMARIA PARA POSTERIOR RECATEGORIZACIÓN.